Edad: 44 años
Motivo del estudio: Control
Antecedentes familiares: No
Terapia hormonal: No
Última menstruación: este mes
Número de hijos: 0

MAMOGRAFÍA DIGITALIZADA BILATERAL CRÁNEO-CAUDAL Y MEDIO LATERAL OBLÍCUAS
No se observan alteraciones cutáneas. Impresiona pezón umbilicado izquierdo.
Las mamas se presentan heterogéneamente densas que podría ocultar algunos nódulos pequeños (mamas tipo c).
En ambas mamas se visualizan varias imágenes nodulares ovaladas, isodensas, algunas circunscritas y otras de márgenes oscurecidos, las de mayor tamaño se ubican, una en la unión de cuadrantes internos, plano posterior de la mama derecha, de 16 mm, y la otra, en el CSE, plano medio de la mama izquierda, y mide 12 mm de diámetro mayor.
No se observan calcificaciones sospechosas.
Se evidencian calcificaciones redondeadas aisladas en ambas mamas.
Imágenes nodulares con caracteres ganglionares en ambas regiones pectoaxilares.
CONCLUSIÓN:
- Mamas con áreas densas.
- Imágenes nodulares de naturaleza a determinar en ambas mamas.
- Calcificaciones con caracteres benignos en ambas mamas.
- Bi-rads 0 (según la ACR). Requerirá de estudio complementario.
RECOMENDACIONES:
- Se sugiere ecografía mamaria para posterior recategorización.